Edad: 48 años
Motivo: Cirugía de nódulo de mama izquierda
Historia familiar: No
Tratamiento hormonal: No
FUM: este mes
Número de hijos: 2

MAMOGRAFÍA DIGITALIZADA BILATERAL CRÁNEO-CAUDAL Y MEDIO LATERAL OBLÍCUAS
Las mamas están compuestas por sectores dispersos de densidad fibroglandular (ACR tipo b).
En la mama izquierda se visualiza ligero engrosamiento cutáneo periareolar, con un área de distorsión de la arquitectura parenquimatosa retroareolar, ya descrito en mamografía anterior, a correlacionar con antecedente quirúrgico de la paciente.
No se observan calcificaciones sospechosas de malignidad.
Se evidencian calcificaciones puntiformes aisladas en ambas mamas.
Imágenes nodulares con caracteres ganglionares en ambas regiones pectoaxilares.
Paciente con antecedente de cirugía de nódulo de mama derecha, tumor Phyllodes histológicamente benigno, según resultado de Anatomía Patológica.
CONCLUSIÓN:
- Distorsión parenquimatosa retroareolar izquierda, en probable relación a cambios posquirúrgicos.
- Calcificaciones con caracteres benignos en ambas mamas.
- BI-RADS ® 2 (según la ACR).
RECOMENDACIONES:
- Se sugiere correlación con ecografía mamaria y control mamográfico anual.